Edad: 85 años
Indicación: Control
Historia familiar: Madre
Tratamiento hormonal: No
Última menstruación: hace 40 años
Número de hijos: 3
MAMOGRAFÍA DIGITALIZADA BILATERAL CRÁNEO-CAUDAL Y MEDIO LATERAL OBLÍCUAS
NO SE OBSERVAN ALTERACIONES CUTÁNEAS NI DEL PEZÓN.
LAS MAMAS SE PRESENTAN HETEROGÉNEAMENTE DENSAS QUE PODRÍA OCULTAR ALGUNOS NÓDULOS PEQUEÑOS (MAMAS TIPO C).
NO SE OBSERVAN CALCIFICACIONES SOSPECHOSAS.
SE VISUALIZAN CALCIFICACIONES VASCULARES EN AMBAS MAMAS.
LAS REGIONES PECTOAXILARES ABARCADAS SE PRESENTAN LIBRES.
CONCLUSIÓN:
- MAMAS CON ÁREAS DENSAS.
- CALCIFICACIONES CON CARACTERES BENIGNOS EN AMBAS MAMAS.
- BI-RADS 2 (Según la ACR).
RECOMENDACIONES:
- SE SUGIERE CORRELACIÓN CON ECOGRAFÍA MAMARIA DEBIDO AL PATRÓN MAMOGRÁFICO Y CONTROLES SEGÚN CRITERIO DEL MÉDICO TRATANTE.